Edad: 45 años
Indicación: Paciente refiere cirugía de mama izquierda por microcalcificaciones
Antecedentes familiares: No
Terapia hormonal: No
FUM: el mes pasado
Hijos: 1
MAMOGRAFÍA DIGITALIZADA BILATERAL CRÁNEO-CAUDAL Y MEDIO LATERAL OBLÍCUAS
No se observan alteraciones cutáneas ni del pezón.
Las mamas están compuestas por sectores dispersos de densidad fibroglandular (mamas tipo b).
No se observan calcificaciones sospechosas.
Se visualizan calcificaciones puntiformes aisladas en ambas mamas.
Las regiones pectoaxilares abarcadas se presentan libres.
CONCLUSIÓN:
- Calcificaciones con caracteres benignos en ambas mamas.
- Bi-rads 2 (según la ACR).
RECOMENDACIONES:
- Se sugiere correlación con estudios anteriores y/o ecografía mamaria debido al antecedente de la paciente y controles según criterio del médico tratante.